Edad: 56 años
Indicación: Control
Antecedentes familiares: No
Terapia hormonal: No
FUM: hace 9 años
Número de hijos: 1

MAMOGRAFÍA DIGITAL BILATERAL CRÁNEO-CAUDAL Y MEDIO LATERAL OBLÍCUAS
NO SE OBSERVAN ALTERACIONES CUTÁNEAS. IMPRESIONA PEZÓN UMBILICADO IZQUIERDO.
LAS MAMAS SE PRESENTAN HETEROGÉNEAMENTE DENSAS QUE PODRÍA OCULTAR ALGUNOS NÓDULOS PEQUEÑOS, OBSERVÁNDOSE MAYOR CONFLUENCIA ESTROMAL EN AMBAS REGIONES RETROAREOLARES (MAMAS TIPO C).
EN EL CII, PLANO MEDIO DE LA MAMA IZQUIERDA, SE VISUALIZA UNA IMAGEN NODULAR OVALADA, ISODENSA, CIRCUSNCRITA, DE 10 MM DE DIÁMETRO MAYOR, YA VISUALIZA EN ESTUDIOS ANTERIORES Y LA CUAL NO PRESENTA CAMBIOS SIGNIFICATIVOS.
NO SE OBSERVAN CALCIFICACIONES SOSPECHOSAS.
SE EVIDENCIAN CALCIFICACIONES VASCULARES INCIPIENTES EN AMBAS MAMAS.
IMAGEN NODULAR CON CARÁCTER GANGLIONAR EN LA REGIÓN PECTOAXILAR IZQUIERDA.
SIN CAMBIOS SIGNIFICATIVOS CON RESPECTO A MAMOGRAFÍA ANTERIOR DE FECHA 29-06-17.
ECOGRAFÍA MAMARIA REALIZADA EN FECHA 10-11-20 INFORMA QUISTE SIMPLE EN MAMA DERECHA E IMAGEN NODULAR COMPATIBLE CON LIPOMA EN MAMA IZQUIERDA.
CONCLUSIÓN:
- BI-RADS 2 (Según la ACR).
RECOMENDACIONES:
- SE SUGIERE CONTROLES SEGÚN CRITERIO DEL MÉDICO TRATANTE.